EDAD: 50 años
INDICACIÓN: Control
ANTECEDENTES FAMILIARES: No
TERAPIA HORMONAL: No
FUM: hace 2 meses
HIJOS: 3

MAMOGRAFÍA DIGITALIZADA BILATERAL CRÁNEO-CAUDAL Y MEDIO LATERAL OBLÍCUAS
No se observan alteraciones cutáneas ni del pezón.
Las mamas se presentan heterogéneamente densas que podría ocultar algunos nódulos pequeños (ACR tipo c).
En el CII, plano anterior de la mama derecha, y con proyección hacia la periferia, impresiona una opacidad nodular, compatible con nevus cutáneo.
Se evidencian calcificaciones puntiformes aisladas en ambas mamas.
No se visualizan calcificaciones sospechosas de malignidad.
Las regiones pectoaxilares fueron escasamente abarcadas.
No se cuenta con estudios previos para informe comparativo.
CONCLUSIÓN Y VALORACIÓN:
- Mamas con áreas densas.
- Calcificaciones con caracteres benignos en ambas mamas.
- BI-RADS ® 2 (según la ACR).
RECOMENDACIONES:
- Se sugiere correlación con ecografía mamaria debido al patrón mamográfico.